Edad: 37 años
Motivo del estudio: Cirugía de mama derecha por Cancer + reconstrucción con prótesis
Historia familiar: No
Terapia hormonal: No
FUM: hace 2 meses
Número de hijos: 0

MAMOGRAFÍA DIGITALIZADA BILATERAL CRÁNEO-CAUDAL Y MEDIO LATERAL OBLÍCUAS
Mama derecha: Reconstrucción con prótesis de ubicación subpectoral. La cápsula del implante se presenta íntegra, sin desplazamiento y con algunas invaginaciones aisladas en el CSE.
Mama izquierda: Compuesta por sectores dispersos de densidad fibroglandular, observándose mayor confluencia estromal en la región retroareolar (tipo b).
No se observan calcificaciones sospechosas.
Las regiones pectoaxilares abarcadas se presentan libres.
Sin cambios significativos con respecto a mamografías anteriores.
Ecografía mamaria previa informa mamas sin lesiones focales y prótesis mamaria derecha íntegra.
CONCLUSIÓN:
- Bi-rads 2 (según la ACR).
RECOMENDACIONES:
- Se sugiere controles según criterio del médico tratante.